Edad: 61 años
Indicación: Control
Historia familiar: No
Tratamiento hormonal: No
Última menstruación: hace 16 años
Hijos: 2
MAMOGRAFÍA DIGITALIZADA BILATERAL CRÁNEO-CAUDAL Y MEDIO LATERAL OBLÍCUAS
No se observan alteraciones cutáneas ni del pezón.
Las mamas se presentan heterogéneamente densas que podría ocultar algunos nódulos pequeños (ACR tipo c).
No se visualizan calcificaciones sospechosas de malignidad.
Se evidencian calcificaciones puntiformes aisladas en ambas mamas.
Imágenes nodulares visualizados parcialmente, con caracteres ganglionares, en la región pectoaxilar izquierda.
CONCLUSIÓN:
- Mamas con áreas densas.
- Calcificaciones con caracteres benignos en ambas mamas.
- BI-RADS ® 2 (según la ACR).
RECOMENDACIONES:
- Se sugiere correlación con ecografía mamaria debido al patrón mamográfico y control mamográfico anual.